EDAD: 68 años
INDICACIÓN: Control
HISTORIA FAMILIAR: No
TRATAMIENTO HORMONAL: No
ÚLTIMA MENSTRUACIÓN: hace 16 años

MAMOGRAFÍA DIGITALIZADA BILATERAL CRÁNEO-CAUDAL Y MEDIO LATERAL OBLÍCUAS
No se observan alteraciones cutáneas ni del pezón.
Las mamas están compuestas por sectores dispersos de densidad fibroglandular (ACR tipo b).
Se evidencian calcificaciones vasculares incipientes y redondeadas aisladas en ambas mamas.
No se visualizan calcificaciones sospechosas de malignidad.
Imágenes nodulares con caracteres ganglionares en ambas regiones pectoaxilares.
No se cuenta con estudios anteriores para informe comparativo.
CONCLUSIÓN Y VALORACIÓN:
- Calcificaciones con caracteres benignos en ambas mamas.
- BI-RADS ® 2 (según la ACR).
RECOMENDACIONES:
- Se sugiere control anual.